Edad: 59 años
Motivo del estudio: Control
Antecedentes familiares: No
Terapia hormonal: No
Última menstruación: hace 10 años
Hijos: 3

MAMOGRAFÍA DIGITAL BILATERAL CRÁNEO-CAUDAL Y MEDIO LATERAL OBLÍCUAS
NO SE OBSERVAN ALTERACIONES CUTÁNEAS NI DEL MAMELÓN.
LAS MAMAS ESTÁN COMPUESTAS POR SECTORES DISPERSOS DE DENSIDAD FIBROGLANDULAR (MAMAS TIPO B).
SE VISUALIZAN ALGUNAS CALCIFICACIONES ANULARES CON CARACTERES DE QUISTES OLEOSOS, EN AMBAS MAMAS.
SE EVIDENCIAN CALCIFICACIONES PUNTIFORMES AISLADAS EN AMBAS MAMAS.
NO SE OBSERVAN CALCIFICACIONES SOSPECHOSAS.
IMÁGENES NODULARES CON CARACTERES GANGLIONARES EN AMBAS REGIONES PECTOAXILARES.
CONCLUSIÓN:
- CALCIFICACIONES CON CARACTERES BENIGNOS EN AMBAS MAMAS.
- BI-RADS 2 (Según la ACR).
RECOMENDACIONES:
- SE SUGIERE CONTROL MAMOGRÁFICO ANUAL.